EDAD: 64 años
INDICACIÓN: Control
ANTECEDENTES FAMILIARES: No
TRATAMIENTO HORMONAL: No
ÚLTIMA MENSTRUACIÓN: hace 29 años
HIJOS: 2
MAMOGRAFÍA DIGITAL BILATERAL CRÁNEO-CAUDAL Y MEDIO LATERAL OBLÍCUAS
NO SE OBSERVAN ALTERACIONES CUTÁNEAS NI DEL MAMELÓN.
LAS MAMAS ESTÁN COMPUESTAS POR TEJIDO ADIPOSO CASI EN SU TOTALIDAD (MAMAS TIPO A).
NO SE OBSERVAN CALCIFICACIONES SOSPECHOSAS.
SE EVIDENCIAN CALCIFICACIONES VASCULARES INCIPIENTES EN AMBAS MAMAS Y ANULARES EN LA MAMA DERECHA.
IMÁGENES NODULARES CON CARACTERES GANGLIONARES EN AMBAS REGIONES PECTOAXILARES.
SIN CAMBIOS SIGNIFICATIVOS CON RESPECTO A MAMOGRAFÍA ANTERIOR REALIZADA EL 26-05-18 EN ESTE MISMO SERVICIO.
CONCLUSIÓN:
- CALCIFICACIONES CON CARACTERES BENIGNOS EN AMBAS MAMAS.
- BI-RADS 2 (Según la ACR).
RECOMENDACIONES:
- SE SUGIERE CONTROL MAMOGRÁFICO ANUAL.